Edad: 55 años
Motivo: Mastalgia
Antecedentes familiares: No
Tratamiento hormonal: No
FUM: hace 1 año
Hijos: 4
MAMOGRAFÍA DIGITALIZADA BILATERAL CRÁNEO-CAUDAL Y MEDIO LATERAL OBLÍCUAS
NO SE OBSERVAN ALTERACIONES CUTÁNEAS NI DEL PEZÓN.
LAS MAMAS ESTÁN COMPUESTAS POR TEJIDO ADIPOSO CASI EN SU TOTALIDAD (MAMAS TIPO A).
NO SE OBSERVAN CALCIFICACIONES SOSPECHOSAS.
SE EVIDENCIAN CALCIFICACIONES PUNTIFORMES AISLADAS EN AMBAS MAMAS.
IMAGEN NODULAR CON CARÁCTER GANGLIONAR EN LA REGIÓN PECTOAXILAR IZQUIERDA.
CONCLUSIÓN:
- CALCIFICACIONES CON CARACTERES BENIGNOS EN AMBAS MAMAS.
- BI-RADS 2 (Según la ACR).
RECOMENDACIONES:
- SE SUGIERE CONTROL MAMOGRÁFICO ANUAL.